Edad: 60 años
Indicación: Mastalgia izquierda
Historia familiar: No
Tratamiento hormonal: No
Última menstruación: hace 14 años
Número de hijos: 4

MAMOGRAFÍA DIGITALIZADA BILATERAL CRÁNEO-CAUDAL Y MEDIO LATERAL OBLÍCUAS
No se observan alteraciones cutáneas ni del pezón.
Las mamas están compuestas por sectores dispersos de densidad fibroglandular, observándose mayor confluencia estromal en la región retroareolar izquierda (ACR tipo b).
Se evidencian calcificaciones vasculares incipientes en ambas mamas.
No se visualizan calcificaciones sospechosas de malignidad.
Imágenes nodulares con caracteres ganglionares en ambas regiones pectoaxilares.
Regiones pectoaxilares ligeramente prominentes, a expensas de tejido adiposo.
No se cuenta con estudios anteriores para informe comparativo.
CONCLUSIÓN Y VALORACIÓN:
- Calcificaciones con caracteres benignos en ambas mamas.
- BI-RADS ® 2 (según la ACR).
RECOMENDACIONES:
- Se sugiere control anual.